Edad: 53 años
Motivo: Nódulo en mama derecha - Control
Antecedentes familiares: No
Terapia hormonal: No
Última menstruación: hace 3 años
Hijos: 3

MAMOGRAFÍA DIGITAL BILATERAL CRÁNEO-CAUDAL Y MEDIO LATERAL OBLÍCUAS
NO SE OBSERVAN ALTERACIONES CUTÁNEAS NI DEL MAMELÓN.
LAS MAMAS ESTÁN COMPUESTAS POR SECTORES DISPERSOS DE DENSIDAD FIBROGLANDULAR (TIPO B).
EN EL CII, PLANO POSTERIOR DE LA MAMA DERECHA, SE VISUALIZA UNA IMAGEN NODULAR OVALADA, HIPERDENSA, CIRCUNSCRITA, DE 12 MM DE DIÁMETRO MAYOR, SIN CAMBIOS SIGNIFICATIVOS CON RESPECTO A MAMOGRAFÍA ANTERIOR DE FECHA 09-07-21.
NO SE OBSERVAN CALCIFICACIONES SOSPECHOSAS.
SE EVIDENCIAN CALCIFICACIONES PUNTIFORMES AISLADAS EN AMBAS MAMAS.
IMÁGENES NODULARES CON CARACTERES GANGLIONARES EN AMBAS REGIONES PECTOAXILARES.
NO DELIMITAMOS ÁREA DE DISTORSIÓN PARENQUIMATOSA EN MAMA DERECHA DESCRITA EN MAMOGRAFÍA ANTERIOR, POR LO QUE PODRÍA HABER CORRESPONDEDIO A ÁREA DE SUPERPOSICIÓN ESTROMAL, YA QUE LA MISMA TAMPOCO CUENTA CON TRADUCCIÓN ECOGRÁFICA.
CONCLUSIÓN:
-   CALCIFICACIONES CON CARACTERES BENIGNOS EN AMBAS MAMAS.
- IMAGEN NODULAR EN MAMA DERECHA, LA CUAL SEGÚN ECOGRAFÍA MAMARIA DE FECHA 02-06-21 CORRESPONDERÍA A QUISTE SIMPLE. BI-RADS 2 (Según la ACR).
RECOMENDACIONES:
- SUGERIMOS CORRELACIÓN CON ECOGRAFÍA MAMARIA ACTUALIZADA Y CONTROLES SEGÚN CRITERIO DEL MÉDICO TRATANTE.